Edad: 58 años
Indicación: Mastalgia derecha
Historia familiar: No
Terapia hormonal: No
Última menstruación: hace 10 años
Hijos: 3
MAMOGRAFÍA DIGITALIZADA BILATERAL CRÁNEO-CAUDAL Y MEDIO LATERAL OBLÍCUAS
No se observan alteraciones cutáneas. Impresiona pezón umbilicado bilateral.
Las mamas están compuestas por sectores dispersos de densidad fibroglandular (ACR tipo b).
En la región retroareolar de la mama izquierda, se observa una pequeña opacidad nodular ovalada, isodensa, circunscrita, de 4 mm de diámetro mayor.
Se evidencian calcificaciones vasculares incipientes y anulares aisladas en ambas mamas.
No se visualizan calcificaciones sospechosas de malignidad.
Las regiones pectoaxilares abarcadas se presentan libres.
No se cuenta con estudios previos para informe comparativo.
IMPRESIÓN DIAGNÓSTICA Y VALORACIÓN:
- Opacidad nodular retroareolar izquierda, de naturaleza a determinar.
- Calcificaciones con caracteres benignos en ambas mamas.
- BI-RADS ® 0 (según la ACR). Requerirá de estudio complementario.
RECOMENDACIONES:
- Se sugiere correlación con ecografía mamaria para posterior recategorización.